Edad: 51 años
Motivo del estudio: Control
Historia familiar: No
Tratamiento hormonal: ACI
Última menstruación: este mes
Hijos: 2

MAMOGRAFÍA DIGITALIZADA BILATERAL CRÁNEO-CAUDAL Y MEDIO LATERAL OBLÍCUAS
No se observan alteraciones cutáneas.
Las mamas se presentan heterogéneamente densas que podría ocultar algunos nódulos pequeños (ACR tipo c).
En ambas mamas impresionan algunas áreas de asimetrías, de aspecto nodular, las cuales requerirán de evaluación complementaria.
En el CSE, plano medio de la mama izquierda, se observa un área de asimetría focal, la cual podría corresponder a una superposición estromal.
Se evidencian calcificaciones vasculares incipientes y puntiformes aisladas en ambas mamas.
No se visualizan calcificaciones sospechosas de malignidad.
Imágenes nodulares con caracteres ganglionares, en ambas regiones pectoaxilares.
No se cuenta con estudios previos para informe comparativo.
IMPRESIÓN DIAGNOSTICA Y VALORACIÓN:
- Mamas con áreas densas.
- Asimetrías nodulares bilaterales y área de asimetría focal en mama izquierda.
- Calcificaciones con caracteres benignos en ambas mamas.
- BI-RADS ® 0 (según la ACR). Requerirá de estudio complementario.
RECOMENDACIONES:
- Se sugiere correlación con ecografía mamaria para posterior recategorización.